EDAD: 45 años
MOTIVO DEL ESTUDIO: Control
ANTECEDENTES FAMILIARES: No
TERAPIA HORMONAL: No
FUM: hace 8 meses
HIJOS: 3

MAMOGRAFÍA DIGITALIZADA BILATERAL CRÁNEO-CAUDAL Y MEDIO LATERAL OBLÍCUAS
No se observan alteraciones cutáneas ni del pezón.
Las mamas se presentan heterogéneamente densas que podría ocultar algunos nódulos pequeños (ACR tipo c).
En ambas mamas se observan algunas opacidades nodulares ovaladas, isodensas y de márgenes oscurecidos, que miden entre 4 y 10 mm de diámetro mayor, una de ellas, ubicada en la mama derecha, descrita en mamografía anterior, impresiona aumentada de tamaño.
Se evidencian calcificaciones puntiformes aisladas en ambas mamas.
No se visualizan calcificaciones sospechosas de malignidad.
Imágenes nodulares con caracteres ganglionares, en ambas regiones pectoaxilares.
CONCLUSIÓN Y VALORACIÓN:
- Mamas con áreas densas.
- Opacidades nodulares, de naturaleza a determinar, en ambas mamas.
- Calcificaciones con caracteres benignos en ambas mamas.
- BI-RADS ® 0 (según la ACR). Requerirá de estudio complementario.
RECOMENDACIONES:
- Se sugiere correlación con ecografía mamaria para posterior recategorización.